Edad: 72 años
Motivo del estudio: Control
Historia familiar: No
Terapia hormonal: No
Última menstruación: hace 23 años
Hijos: 3

MAMOGRAFÍA DIGITALIZADA BILATERAL CRÁNEO-CAUDAL Y MEDIO LATERAL OBLÍCUAS
NO SE OBSERVAN ALTERACIONES CUTÁNEAS NI DEL PEZÓN.
LAS MAMAS SE PRESENTAN HETEROGÉNEAMENTE DENSAS QUE PODRÍA OCULTAR ALGUNOS NÓDULOS PEQUEÑOS (MAMAS TIPO C).
NO SE OBSERVAN CALCIFICACIONES SOSPECHOSAS.
SE VISUALIZAN CALCIFICACIONES REDONDEADAS AISLADAS EN AMBAS MAMAS.
EN LA REGIÓN PECTOAXILAR IZQUIERDA, SE EVIDENCIA ESTROMA MAMARIO, COMPATIBLE CON MAMA SUPERNUMERARIA TIPO IV (CLASIFICACIÓN DE KAJAVA).
IMÁGENES NODULARES CON CARACTERES GANGLIONARES EN AMBAS REGIONES PECTOAXILARES.
SIN CAMBIOS SIGNIFICATIVOS CON RESPECTO A MAMOGRAFÍAS ANTERIORES.
CONCLUSIÓN:
- MAMAS CON ÁREAS DENSAS.
- CALCIFICACIONES CON CARACTERES BENIGNOS EN AMBAS MAMAS.
- IMAGEN SUGERENTE DE MAMA AXILAR IZQUIERDA.
- BI-RADS 2 (Según la ACR).
RECOMENDACIONES:
- SE SUGIERE CORRELACIÓN CON ECOGRAFÍA MAMARIA DEBIDO AL PATRÓN MAMOGRÁFICO Y CONTROL MAMOGRÁFICO ANUAL.